Edad: 58 años
Indicación: Control
Historia familiar: No
Tratamiento hormonal: No
Última menstruación: hace 8 años
Hijos: 3
MAMOGRAFÍA DIGITAL BILATERAL CRÁNEO-CAUDAL Y MEDIO LATERAL OBLÍCUAS
NO SE OBSERVAN ALTERACIONES CUTÁNEAS NI DEL MAMELÓN.
LAS MAMAS ESTÁN COMPUESTAS POR SECTORES DISPERSOS DE DENSIDAD FIBROGLANDULAR (TIPO B).
EN EL CSE, PLANO POSTERIOR DE LA MAMA DERECHA, SE VISUALIZA UNA IMAGEN NODULAR OVALADA, ISODENSA, CIRCUNSCRIPTA, DE 5 MM DE DIÁMETRO MAYOR, CON CARACTERES DE GANGLIO LINFÁTICO INTRAMAMARIO.
EN LA MAMA IZQUIERDA SE VISUALIZAN TRES IMÁGENES NODULARES OVALADAS, ISODENSAS, CIRCUNSCRITAS, UNA EN EL CSE, PLANO ANTERIOR, DE 6 MM Y CON SUS BORDES PARCIALMENTE CALCIFICADOS, CON CARACTERES DE QUISTE OLESO; DOS EN EL PLANO MEDIO, UNIÓN DE CUADRANTES INTERNOS, DE 4 MM Y EN EL CSE, DE 3 MM DE DIÁMETRO MAYOR, CON CALCIFICACIONES ASOCIADAS (FIBROADENOMAS CALCIFICADOS?).
SE OBSERVAN CALCIFICACIONES VASCULARES Y PUNTIFORMES AISLADAS EN AMBAS MAMAS.
IMÁGENES NODULARES CON CARACTERES GANGLIONARES EN AMBAS REGIONES PECTOAXILARES.
CONCLUSIÓN:
- IMAGEN NODULAR CON CARÁCTER GANGLIONAR EN LA MAMA DERECHA.
- IMÁGENES NODULARES DE NATURALEZA A DETERMINAR EN MAMA IZQUIERDA.
- CALCIFICACIONES CON CARACTERES BENIGNOS EN AMBAS MAMAS.
- BI-RADS 0 (Según la ACR). Requerirá de estudio complementario.
RECOMENDACIONES:
- SE SUGIERE ECOGRAFÍA MAMARIA PARA POSTERIOR RECATEGORIZACIÓN.